EDAD: 46 años
MOTIVO: Nódulos mamarios por mamografía
ANTECEDENTES FAMILIARES: No
TRATAMIENTO HORMONAL: T4
FUM: este mes
NÚMERO DE HIJOS: 3

MAMOGRAFÍA DIGITALIZADA BILATERAL CRÁNEO-CAUDAL Y MEDIO LATERAL OBLÍCUAS
No se observan alteraciones cutáneas ni del pezón.
Las mamas se presentan heterogéneamente densas que podrían ocultar algunos nódulos pequeños (ACR tipo c).
En ambas mamas se visualizan varias imágenes nodulares, más numerosas del lado derecho, ovaladas, isodensas, algunas circunscritas y otras de márgenes oscurecidos, las de mejor delimitación se ubican en la mama derecha, una en el CII, plano posterior, de 9 mm y otras dos en la región retroareolar, de 8 y 12 mm de diámetro mayor, ya descritas en mamografías anteriores.
No se visualizan calcificaciones sospechosas de malignidad.
Imagen nodular visualizado parcialmente, con carácter ganglionar, en la región pectoaxilar izquierda.
CONCLUSIÓN Y VALORACIÓN:
- Mamas con áreas densas.
- Imágenes nodulares de naturaleza a determinar en ambas mamas.
- BI-RADS ® 0 (según la ACR).
RECOMENDACIONES:
- Se sugiere ecografía mamaria para posterior recategorización.